Edad: 38 años
Motivo del estudio: Control
Antecedentes familiares: Prima(s)
Terapia hormonal: T4
FUM: el mes pasado
Hijos: 0
MAMOGRAFÍA DIGITALIZADA BILATERAL CRÁNEO-CAUDAL Y MEDIO LATERAL OBLÍCUAS
No se observan alteraciones cutáneas ni del pezón.
Las mamas son muy densas, lo que disminuye la sensibilidad mamográfica (tipo d).
En ambas mamas impresionan algunas opacidades nodulares ovaladas, isodensas y de márgenes oscurecidos, que miden entre 4 y 7 mm de diámetro mayor.
No se observan calcificaciones sospechosas.
Se evidencian calcificaciones aisladas con caracteres de benignidad, en ambas mamas.
Las regiones pectoaxilares fueron escasamente abarcadas.
CONCLUSIÓN:
- Mamas densas.
- Opacidades nodulares de naturaleza a determinar en ambas mamas.
- Calcificaciones con caracteres benignos en ambas mamas.
- Bi-rads 0 (según la ACR). Requerirá de estudio complementario.
RECOMENDACIONES:
- Se sugiere ecografía mamaria para posterior recategorización.